EDAD: 55 años
INDICACIÓN: Cirugía de nódulo en mama izquierda
HISTORIA FAMILIAR: No
TRATAMIENTO HORMONAL: T4
ÚLTIMA MENSTRUACIÓN: hace 2 años
NÚMERO DE HIJOS: 2

MAMOGRAFÍA DIGITAL BILATERAL CRÁNEO-CAUDAL Y MEDIO LATERAL OBLÍCUAS
LAS MAMAS SE PRESENTAN HETEROGÉNEAMENTE DENSAS QUE PODRÍA OCULTAR ALGUNOS NÓDULOS PEQUEÑOS (MAMAS TIPO C).
EN LA REGIÓN PERIAREOLAR DE LA MAMA IZQUIERDA SE VISUALIZA RETRACCIÓN Y ENGROSAMIENTO CUTÁNEO, CON LIGERA DISTORSIÓN DE LA ARQUITECTURA PARENQUIMATOSA A ESE NIVEL, A CORRELACIONAR CON ANTECEDENTE QUIRÚRGICO DE LA PACIENTE.
NO SE OBSERVAN CALCIFICACIONES SOSPECHOSAS.
SE EVIDENCIAN CALCIFICACIONES PUNTIFORMES AISLADAS EN AMBAS MAMAS.
LAS REGIONES PECTOAXILAR ABARCADAS SE PRESENTAN LIBRES.
SIN CAMBIOS SIGNIFICATIVOS CON RESPECTO A MAMOGRAFÍA ANTERIOR DE FECHA 25-08-21.
CONCLUSIÓN:
- MAMAS CON ÁREAS DENSAS.
- ÁREA DE DISTORSIÓN PARENQUIMATOSA EN MAMA IZQUIERDA, EN PROBLABLE RELACIÓN A CAMBIOS POSQUIRÚRGICOS.
- CALCIFICACIONES CON CARACTERES BENIGNOS EN AMBAS MAMAS.
ECOGRAFÍA MAMARIA REALIZADA EN FECHA 25-08-21 INFORMA PEQUEÑO QUISTE SIMPLE EN MAMA IZQUIERDA Y CAMBIOS POSQUIRÚRGICOS EN MAMA IZQUIERDA.
- BI-RADS 2 (Según la ACR).
RECOMENDACIONES:
- SE SUGIERE CONTROL MAMOGRÁFICO ANUAL.